Edad: 51 años
Indicación: Primer control mamográfico
Historia familiar: No
Tratamiento hormonal: T4
FUM: hace 2 años
Número de hijos: 3
MAMOGRAFÍA DIGITALIZADA BILATERAL CRÁNEO-CAUDAL Y MEDIO LATERAL OBLÍCUAS
No se observan alteraciones cutáneas ni del pezón.
Las mamas están compuestas por tejido adiposo casi en su totalidad (tipo a).
No se observan calcificaciones sospechosas.
Se evidencian calcificaciones redondeadas aisladas en ambas mamas.
Imagen nodular visualizado parcialmente, con carácter ganglionar, en la región pectoaxilar derecha.
CONCLUSIÓN:
- Calcificaciones con caracteres benignos en ambas mamas.
- Bi-rads 2 (según la ACR).
RECOMENDACIONES:
- Se sugiere control mamográfico anual.